Edad: 45 años
Motivo del estudio: Primer control mamográfico
Historia familiar: Hermana(s)
Terapia hormonal: No
Última menstruación: hace más de 1 año
Hijos: 1
MAMOGRAFÍA DIGITALIZADA BILATERAL CRÁNEO-CAUDAL Y MEDIO LATERAL OBLÍCUAS
No se observan alteraciones cutáneas ni del pezón.
Las mamas se presentan heterogéneamente densas que podría ocultar algunos nódulos pequeños (mamas tipo c).
No se observan calcificaciones sospechosas.
Se visualizan calcificaciones puntiformes aisladas en ambas mamas.
Imágenes nodulares con caracteres ganglionares en la región pectoaxilar izquierda.
CONCLUSIÓN:
- Mamas con áreas densas.
- Calcificaciones con caracteres benignos en ambas mamas.
- Bi-rads 2 (según la ACR).
RECOMENDACIONES:
- Se sugiere correlación con ecografía mamaria debido al patrón mamográfico.